Edad: 36 años
Indicación: Telorragia izquierda
Antecedentes familiares: Tía(s)
Tratamiento hormonal: No
Última menstruación: el mes pasado
Número de hijos: 1

MAMOGRAFÍA DIGITALIZADA BILATERAL CRÁNEO-CAUDAL Y MEDIO LATERAL OBLÍCUAS
Las mamas se presentan heterogéneamente densas que podría ocultar algunos nódulos pequeños (mamas tipo c).
En ambas mamas impresionan algunas opacidades nodulares ovaladas, isodensas y de márgenes oscurecidos, que miden entre 4 y 6 mm de diámetro mayor
No se observan calcificaciones sospechosas.
Imágenes nodulares con caracteres ganglionares en ambas regiones pectoaxilares.
CONCLUSIÓN:
- Mamas con áreas densas.
- Opacidades nodulares en ambas mamas, las cuales, según ecografía mamaria previa, corresponderían a quistes simples. Bi-rads 2 (según la ACR).
RECOMENDACIONES:
- Se sugiere RM debido al antecedente de la paciente y controles según criterio del médico tratante.